Edad: 46 años
Motivo: Primer control mamográfico
Antecedentes familiares: Prima(s)
Terapia hormonal: ACI
Última menstruación: el mes pasado
Número de hijos: 1
MAMOGRAFÍA DIGITALIZADA BILATERAL CRÁNEO-CAUDAL Y MEDIO LATERAL OBLÍCUAS
No se observan alteraciones cutáneas ni del pezón.
Las mamas se presentan heterogéneamente densas que podría ocultar algunos nódulos pequeños (ACR tipo c).
En ambas mamas impresionan algunas opacidades nodulares ovaladas, isodensas y de márgenes oscurecidos, que miden entre 4 y 10 mm de diámetro mayor.
No se visualizan calcificaciones sospechosas de malignidad.
Imágenes nodulares con caracteres ganglionares, en ambas regiones pectoaxilares.
No se cuenta con estudios previos para informe comparativo.
IMPRESIÓN DIAGNÓSTICA Y VALORACIÓN:
- Mamas con áreas densas.
- Opacidades nodulares, de naturaleza a determinar, en ambas mamas.
- BI-RADS ® 0 (según la ACR). Requerirá de estudio complementario.
RECOMENDACIONES:
- Se sugiere ecografía mamaria para posterior recategorización.